Edad: 54 años
Motivo del estudio: Control de nódulo en mama izquierda
Historia familiar: No
Terapia hormonal: No
FUM: hace 17 años
Número de hijos: 3
MAMOGRAFÍA DIGITAL BILATERAL CRÁNEO-CAUDAL Y MEDIO LATERAL OBLÍCUAS
NO SE OBSERVAN ALTERACIONES CUTÁNEAS NI DEL MAMELÓN.
LAS MAMAS ESTÁN COMPUESTAS POR SECTORES DISPERSOS DE DENSIDAD FIBROGLANDULAR (MAMAS TIPO B).
EN EL CSI, PLANO MEDIO DE LA MAMA IZQUIERDA, SE VISUALIZA UNA IMAGEN NODULAR OVALADA, ISODENSA, CIRCUNSCRITA, DE 6 MM DE DIÁMETRO MAYOR, YA VISUALIZADA EN MAMOGRAFÍA ANTERIOR DE FECHA 05-06-17 Y LA CUAL NO PRESENTA CAMBIOS SIGNIFICATIVOS.
NO SE OBSERVAN CALCIFICACIONES SOSPECHOSAS.
SE EVIDENCIAN CALCIFICACIONES PUNTIFORMES AISLADAS EN AMBAS MAMAS.
IMÁGENES NODULARES CON CARACTERES GANGLIONARES EN AMBAS REGIONES PECTOAXILARES.
CONCLUSIÓN:
- CALCIFICACIONES CON CARACTERES BENIGNOS EN AMBAS MAMAS.
- IMAGEN NODULAR EN MAMA IZQUIERDA, LA CUAL SEGÚN ECOGRAFÍA MAMARIA REALIZADA EN FECHA 05-06-18 CORRESPONDERÍA A QUISTE SIMPLE. BI-RADS 2 (Según la ACR).
RECOMENDACIONES:
- SE SUGIERE CORRELACIÓN CON ECOGRAFÍA MAMARIA ACTUALIZADA Y CONTROL MAMOGRÁFICO ANUAL.